Edad: 48 años
Motivo del estudio: Control
Antecedentes familiares: No
Terapia hormonal: T4
Última menstruación: el mes pasado
Número de hijos: 2
MAMOGRAFÍA DIGITALIZADA BILATERAL CRÁNEO-CAUDAL Y MEDIO LATERAL OBLÍCUAS
No se observan alteraciones cutáneas ni del pezón.
Las mamas se presentan heterogéneamente densas que podría ocultar algunos nódulos pequeños (ACR tipo c).
En ambas mamas se observan algunas opacidades nodulares ovaladas, isodensas, circunscritas, que miden entre 5 y 8 mm de diámetro mayor, ya delimitadas en mamografía anterior, algunas, ubicadas en el CSE, plano posterior de ambas mamas, con caracteres de ganglios linfáticos intramamarios.
Se evidencian calcificaciones puntiformes aisladas en ambas mamas.
No se visualizan calcificaciones sospechosas de malignidad.
Imágenes nodulares con caracteres ganglionares en ambas regiones pectoaxilares.
IMPRESIÓN DIAGNÓSTICA Y VALORACIÓN:
- Mamas con áreas densas.
- Opacidades nodulares, de aspecto benigno, en ambas mamas.
- Calcificaciones con caracteres benignos en ambas mamas.
- BI-RADS ® 2 (según la ACR).
RECOMENDACIONES:
- Se sugiere correlación con ecografía mamaria y control mamográfico anual.